Edad: 42 años
Motivo del estudio: Control
Historia familiar: No
Tratamiento hormonal: No
FUM: este mes
Hijos: 5
MAMOGRAFÍA DIGITALIZADA BILATERAL CRÁNEO-CAUDAL Y MEDIO LATERAL OBLÍCUAS
No se observan alteraciones cutáneas ni del pezón.
Las mamas se presentan heterogéneamente densas que podría ocultar algunos nódulos pequeños (ACR tipo c).
Se evidencian calcificaciones vasculares incipientes en ambas mamas.
No se visualizan calcificaciones sospechosas de malignidad.
Imagen nodular visualizado parcialmente, con carácter ganglionar, en la región pectoaxilar derecha.
Sin cambios significativos con respecto a mamografía anterior.
CONCLUSIÓN Y VALORACIÓN:
- Mamas con áreas densas.
- Calcificaciones con caracteres benigno en ambas mamas.
- BI-RADS ® 2 (según la ACR).
RECOMENDACIONES:
- Se sugiere correlación con ecografía mamaria debido al patrón mamográfico y control mamográfico anual.